Edad: 60 años
Indicación: Quiste en mama derecha por ecografía
Historia familiar: No
Terapia hormonal: No
Última menstruación: hace 8 años
Hijos: 5

MAMOGRAFÍA DIGITALIZADA BILATERAL CRÁNEO-CAUDAL Y MEDIO LATERAL OBLÍCUAS
No se observan alteraciones cutáneas ni del pezón.
Las mamas están compuestas por sectores dispersos de densidad fibroglandular (ACR tipo b).
No se visualizan calcificaciones sospechosas.
Se evidencian calcificaciones puntiformes aisladas en ambas mamas y una anular en la mama derecha.
Imágenes nodulares con caracteres ganglionares en ambas regiones pectoaxilares.
Sin cambios significativos con respecto a mamografía anterior.
CONCLUSIÓN:
- Calcificaciones con caracteres benignos en ambas mamas.
Ecografía mamaria previa informa quiste simple en mama derecha y ectasia ductal bilateral. BI-RADS ® 2 (según la ACR).
RECOMENDACIONES:
- Se sugiere control anual.